EDAD: 40 años
MOTIVO: Primer control mamográfico
ANTECEDENTES FAMILIARES: No
TERAPIA HORMONAL: No
ÚLTIMA MENSTRUACIÓN: este mes
HIJOS: 2
MAMOGRAFÍA DIGITAL BILATERAL CRÁNEO-CAUDAL Y MEDIO LATERAL OBLÍCUAS
NO SE OBSERVAN ALTERACIONES CUTÁNEAS NI DEL MAMELÓN.
LAS MAMAS SE PRESENTAN HETEROGÉNEAMENTE DENSAS QUE PODRÍA OCULTAR ALGUNOS NÓDULOS PEQUEÑOS (MAMAS TIPO C).
EN LA INCIDENCIA MLO, REGIÓN SUPERIOR, PLANO POSTERIOR DE LA MAMA IZQUIERDA, SE VISUALIZA UN ÁREA DE ASIMETRÍA, DE ASPECTO NODULAR, LA CUAL REQUERIRÁ DE EVALUACIÓN COMPLEMENTARIA.
NO SE OBSERVAN CALCIFICACIONES SOSPECHOSAS.
IMÁGENES NODULARES VISUALIZADAS PARCIALMENTE, CON CARACTERES GANGLIONARES, EN AMBAS REGIONES PECTOAXILARES.
CONCLUSIÓN:
- MAMAS CON ÁREAS DENSAS.
- ÁREA DE ASIMETRÍA EN MAMA IZQUIERDA.
- BI-RADS 0 (Según la ACR). Requerirá de estudio complementario.
RECOMENDACIONES:
- SE SUGIERE ECOGRAFÍA MAMARIA PARA POSTERIOR RECATEGORIZACIÓN.